Edad: 46 años
Indicación: Primer control mamográfico
Antecedentes familiares: No
Tratamiento hormonal: No
Última menstruación: este mes
Hijos: 2
MAMOGRAFÍA DIGITALIZADA BILATERAL CRÁNEO-CAUDAL Y MEDIO LATERAL OBLÍCUAS
NO SE OBSERVAN ALTERACIONES CUTÁNEAS. IMPRESIONA PEZÓN UMBILICADO BILATERAL.
LAS MAMAS SE PRESENTAN HETEROGÉNEAMENTE DENSAS QUE PODRÍA OCULTAR ALGUNOS NÓDULOS PEQUEÑOS (MAMAS TIPO C).
NO SE OBSERVAN CALCIFICACIONES SOSPECHOSAS.
SE VISUALIZAN CALCIFICACIONES PUNTIFORMES AISLADAS EN AMBAS MAMAS.
IMAGEN NODULAR VISUALIZADO PARCIALMENTE, CON CARÁCTER GANGLIONAR, EN LA REGIÓN PECTOAXILAR IZQUIERDA.
CONCLUSIÓN:
- MAMAS CON ÁREAS DENSAS.
- CALCIFICACIONES CON CARACTERES BENIGNOS EN AMBAS MAMAS.
- BI-RADS 2 (Según la ACR).
RECOMENDACIONES:
- SE SUGIERE CORRELACIÓN CON ECOGRAFÍA MAMARIA DEBIDO AL PATRÓN MAMOGRÁFICO.